Edad: 40 años
Indicación: Primer control mamográfico
Historia familiar: No
Terapia hormonal: ACO
Última menstruación: el mes pasado
Hijos: 2

MAMOGRAFÍA DIGITALIZADA BILATERAL CRÁNEO-CAUDAL Y MEDIO LATERAL OBLÍCUAS
No se observan alteraciones cutáneas ni del pezón.
Las mamas se presentan heterogéneamente densas que podría ocultar algunos nódulos pequeños (ACR tipo c).
No se visualizan calcificaciones sospechosas de malignidad.
Las regiones pectoaxilares abarcadas se presentan libres.
No se cuenta con mamografía previa para informe comparativo.
CONCLUSIÓN Y VALORACIÓN:
- Mamas con áreas densas.
Ecografía mamaria con la que contamos informa mamas ecográficamente normales.
- BI-RADS ® 1 (según la ACR).
RECOMENDACIONES:
- Se sugiere control anual.